Edad: 61 años
Motivo: Control
Antecedentes familiares: No
Tratamiento hormonal: T4
FUM: hace 11 años
Hijos: 2
MAMOGRAFÍA DIGITAL BILATERAL CRÁNEO-CAUDAL Y MEDIO LATERAL OBLÍCUAS
NO SE OBSERVAN ALTERACIONES CUTÁNEAS NI DEL MAMELÓN.
LAS MAMAS ESTÁN COMPUESTAS POR TEJIDO ADIPOSO CASI EN SU TOTALIDAD (MAMAS TIPO A).
NO SE OBSERVAN CALCIFICACIONES SOSPECHOSAS.
SE VISUALIZAN CALCIFICACIONES PUNTIFORMES AISLADAS EN AMBAS MAMAS.
IMÁGENES NODULARES CON CARACTERES GANGLIONARES, EN AMBAS REGIONES PECTOAXILARES.
SIN CAMBIOS SIGNIFICATIVOS CON RESPECTO A MAMOGRAFÍAS ANTERIORES DEL 2017, 2018, 2019 Y 2020 REALIZADAS EN ESTE MISMO SERVICIO.
CONCLUSIÓN:
- CALCIFICACIONES CON CARACTERES BENIGNOS EN AMBAS MAMAS.
- BI-RADS 2 (Según la ACR).
RECOMENDACIONES:
- SE SUGIERE CONTROL MAMOGRÁFICO ANUAL.